Edad: 48 años
Motivo: Control
Historia familiar: No
Tratamiento hormonal: No
Última menstruación: este mes
Número de hijos: 1
MAMOGRAFÍA DIGITAL BILATERAL CRÁNEO-CAUDAL Y MEDIO LATERAL OBLÍCUAS
NO SE OBSERVAN ALTERACIONES CUTÁNEAS NI DEL MAMELÓN.-
LAS MAMAS SE PRESENTAN HETEROGÉNEAMENTE DENSAS QUE PODRÍA OCULTAR ALGUNOS NÓDULOS PEQUEÑOS (MAMAS TIPO C).-
EN LA MAMA IZQUIERDA SE OBSERVAN VARIOS GRUPOS DE CALCIFICACIONES GROSERAS, LAS CUALES IMPRESIONAN ESTAR ASOCIADAS A IMAGEN NODULAR, COMPATIBLES CON FIBROADENOMAS CALCIFICADOS.-
EN EL CII, PLANO POSTERIOR DE LA MAMA IZQUIERDA, SE OBSERVA UNA IMAGEN NODULAR REDONDEADA, ISODENSA, CIRCUNSCRITA, DE 5 MM DE DIÁMETRO (GANGLIO LINFÁTICO INTRAMARIO?).-
SE EVIDENCIAN CALCIFICACIONES EN AMBAS MAMAS.-
IMÁGENES NODULARES VISUALIZADOS PARCIALMENTE, CON CARACTERES GANGLIONARES, EN AMBAS REGIONES PECTOAXILARES.-
CONCLUSIÓN:
- MAMAS CON ÁREAS DENSAS.-
- IMÁGENES CON CARACTERES DE FIBROADENOMAS CALCIFICADOS EN MAMA IZQUIERDA.-
- IMAGEN NODULAR DE NATURALEZA A DETERMINAR EN MAMA IZQUIERDA.-
- CALCIFICACIONES EN AMBAS MAMAS.-
- BI-RADS 0 (Según la ACR). Requerirá de estudio complementario.-
RECOMENDACIONES:
- SE SUGIERE ECOGRAFÍA MAMARIA PARA POSTERIOR RECATEGORIZACIÓN.-